EDAD: 40 años
MOTIVO DEL ESTUDIO: Primer control mamográfico
ANTECEDENTES FAMILIARES: No
TRATAMIENTO HORMONAL: No
FUM: el mes pasado
NÚMERO DE HIJOS: 2

MAMOGRAFÍA DIGITALIZADA BILATERAL CRÁNEO-CAUDAL Y MEDIO LATERAL OBLÍCUAS
NO SE OBSERVAN ALTERACIONES CUTÁNEAS NI DEL PEZÓN.
LAS MAMAS ESTÁN COMPUESTAS POR SECTORES DISPERSOS DE DENSIDAD FIBROGLANDULAR (MAMAS TIPO B).
EN LA MAMA DERECHA SE VISUALIZA ASIMETRÍA GLOBAL DE DENSIDAD, LA CUAL REQUERIRÁ DE EVALUACIÓN COMPLEMENTARIA.
NO SE OBSERVAN CALCIFICACIONES SOSPECHOSAS.
IMÁGENES NODULARES CON CARACTERES GANGLIONARES, EN AMBAS REGIONES PECTOAXILARES.
CONCLUSIÓN:
- ASIMETRÍA GLOBAL DE DENSIDAD EN LA MAMA DERECHA.
- BI-RADS 0 (Según la ACR). Requerirá de estudio complementario.
RECOMENDACIONES:
- SE SUGIERE CORRELACIÓN CON ECOGRAFÍA MAMARIA PARA POSTERIOR RECATEGORIZACIÓN.